Edad: 54 años
Motivo: Control
Historia familiar: No
Terapia hormonal: No
Última menstruación: hace 6 años
Número de hijos: 7

MAMOGRAFÍA DIGITAL BILATERAL CRÁNEO-CAUDAL Y MEDIO LATERAL OBLÍCUAS
NO SE OBSERVAN ALTERACIONES CUTÁNEAS. IMPRESIONA PEZÓN UMBILICADO DERECHO.
LAS MAMAS ESTÁN COMPUESTAS POR SECTORES DISPERSOS DE DENSIDAD FIBROGLANDULAR (MAMAS TIPO B).
NO SE OBSERVAN CALCIFICACIONES SOSPECHOSAS.
SE VISUALIZAN CALCIFICACIONES PUNTIFORMES AISLADAS EN AMBAS MAMAS.
IMÁGENES NODULARES CON CARACTERES GANGLIONARES EN AMBAS REGIONES PECTOAXILARES, ALGUNAS PARCIALMENTE VISUALIZADAS.
CONCLUSIÓN:
- CALCIFICACIONES CON CARACTERES BENIGNOS EN AMBAS MAMAS.
- BI-RADS 2 (Según la ACR).
RECOMENDACIONES:
- SE SUGIERE CONTROL MAMOGRÁFICO ANUAL.